Edad: 65 años
Motivo del estudio: Control
Antecedentes familiares: No
Tratamiento hormonal: No
Última menstruación: hace 31 años
Número de hijos: 6
MAMOGRAFÍA DIGITALIZADA BILATERAL CRÁNEO-CAUDAL Y MEDIO LATERAL OBLÍCUAS
No se observan alteraciones cutáneas.
Las mamas están compuestas por sectores dispersos de densidad fibroglandular (ACR tipo b).
No se logra apreciar nódulos, asimetrías ni áreas de distorsión parenquimatosa.
No se visualizan calcificaciones sospechosas de malignidad.
Se evidencian calcificaciones vasculares incipientes en ambas mamas.
Imagen nodular con carácter ganglionar en la región pectoaxilar derecha.
Regiones pectoaxilares prominentes, a expensas de tejido adiposo.
No se cuenta con estudios previos para informe comparativo.
CONCLUSIÓN Y VALORACIÓN:
- Calcificaciones con caracteres benignos en ambas mamas.
- BI-RADS ® 2 (según la ACR).
RECOMENDACIONES:
- Se sugiere control anual.